Edad: 54 años
Indicación: Control
Historia familiar: No
Tratamiento hormonal: T4
FUM: hace 1 año
Hijos: 3
MAMOGRAFÍA DIGITAL BILATERAL CRÁNEO-CAUDAL Y MEDIO LATERAL OBLÍCUAS
NO SE OBSERVAN ALTERACIONES CUTÁNEAS NI DEL MAMELÓN.-
LAS MAMAS SE PRESENTAN HETEROGÉNEAMENTE DENSAS QUE PODRÍA OCULTAR ALGUNOS NÓDULOS PEQUEÑOS (MAMAS TIPO C).-
EN EL CSE, PLANO POSTERIOR DE LA MAMA DERECHA, SE VISUALIZA UN ÁREA DE ASIMETRÍA FOCAL, DE ASPECTO NODULAR, DE 11, SUGERENTE DE ESTUDIO COMPLEMENTARIO.-
NO SE OBSERVAN  CALCIFICACIONES SOSPECHOSAS.-
SE EVIDENCIAN CALCIFICACIONES PUNTIFORMES AISLADAS EN AMBAS MAMAS Y UNA ANULAR EN LA MAMA DERECHA.-
IMÁGENES NODULARES CON CARACTERES GANGLIONARES EN AMBAS REGIONES PECTOAXILARES.-
CONCLUSIÓN:
- MAMAS CON ÁREAS DENSAS.-
- ÁREA DE DENSIDAD FOCAL ASIMÉTRICA DE ASPECTO NODULAR EN MAMA DERECHA.-
- CALCIFICACIONES CON CARACTERES BENIGNOS EN AMBAS MAMAS.-
- BI-RADS 0 (Según la ACR). Requerirá de estudio complementario.-
RECOMENDACIONES:
- SE SUGIERE ECOGRAFÍA MAMARIA PARA POSTERIOR RECATEGORIZACIÓN.-